Edad: 49 años
Motivo: Primer control mamográfico
Historia familiar: No
Terapia hormonal: No
Última menstruación: el mes pasado
Número de hijos: 2

MAMOGRAFÍA DIGITAL BILATERAL CRÁNEO-CAUDAL Y MEDIO LATERAL OBLÍCUAS
NO SE OBSERVAN ALTERACIONES CUTÁNEAS NI DEL MAMELÓN.
LAS MAMAS SE PRESENTAN HETEROGÉNEAMENTE DENSAS QUE PODRÍA OCULTAR ALGUNOS NÓDULOS PEQUEÑOS (MAMAS TIPO C).
EN AMBAS MAMAS IMPRESIONAN ALGUNAS OPACIDADES NODULARES OVALADAS, ISODENSAS Y DE MÁRGENES OSCURECIDOS, QUE MIDEN ENTRE 3 Y 6 MM DE DIÁMETRO MAYOR, LAS CUALES REQUERIRÁN DE EVALUACIÓN ECOGRÁFICA.
EN EL CSE, PLANO POSTERIOR DE LA MAMA IZQUIERDA, SE VISUALIZAN AL MENOS CINCO PEQUEÑAS IMÁGENES NODULARES OVALADAS, ISODENSAS, CIRCUNSCRITAS, QUE MIDEN EN PROMEDIO 4 MM DE DIÁMETRO MAYOR, CON CARACTERES DE GANGLIOS LINFÁTICOS INTRAMAMARIOS.
NO SE OBSERVAN CALCIFICACIONES SOSPECHOSAS.
SE EVIDENCIAN CALCIFICACIONES PUNTIFORMES AISLADAS EN AMBAS MAMAS.
IMÁGENES NODULARES CON CARACTERES GANGLIONARES EN AMBAS REGIONES PECTOAXILARES.
CONCLUSIÓN:
- MAMAS CON ÁREAS DENSAS.
- OPACIDADES NODULARES DE NATURALEZA A DETERMINAR EN AMBAS MAMAS.
- IMÁGENES NODULARES CON CARACTERES DE GLI EN MAMA IZQUIERDA.
- CALCIFICACIONES CON CARACTERES BENIGNOS EN AMBAS MAMAS.
- BI-RADS 0 (Según la ACR). Requerirá de estudio complementario.
RECOMENDACIONES:
- SE SUGIERE ECOGRAFÍA MAMARIA PARA POSTERIOR RECATEGORIZACIÓN.